Edad: 70 años
Motivo del estudio: Control
Antecedentes familiares: Hermana(s)
Tratamiento hormonal: No
Última menstruación: hace 24 años
Número de hijos: 4
MAMOGRAFÍA DIGITALIZADA BILATERAL CRÁNEO-CAUDAL Y MEDIO LATERAL OBLÍCUAS
No se observan alteraciones cutáneas ni del pezón.
Las mamas están compuestas por sectores dispersos de densidad fibroglandular (ACR tipo b).
Se evidencian calcificaciones vasculares incipientes en ambas mamas.
No se visualizan calcificaciones sospechosas de malignidad.
Imagen nodular visualizado parcialmente, con carácter ganglionar, en la región pectoaxilar izquierda.
No se cuenta con estudios previos para informe comparativo.
IMPRESIÓN DIAGNÓSTICA Y VALORACIÓN:
- Calcificaciones con caracteres benignos en ambas mamas.
- BI-RADS ® 2 (según la ACR).
RECOMENDACIONES:
- Se sugiere control mamográfico anual.